Edad: 43 años
Indicación: Control
Historia familiar: No
Tratamiento hormonal: No
FUM: este mes
Número de hijos: 3

MAMOGRAFÍA DIGITAL BILATERAL CRÁNEO-CAUDAL Y MEDIO LATERAL OBLÍCUAS
NO SE OBSERVAN ALTERACIONES CUTÁNEAS NI DEL MAMELÓN.
LAS MAMAS ESTÁN COMPUESTAS POR SECTORES DISPERSOS DE DENSIDAD FIBROGLANDULAR (MAMAS TIPO B).
EN LA UNIÓN DE CUADRANTES, PLANO MEDIO DE LA MAMA DERECHA, SE VISUALIZA UNA IMAGEN NODULAR OVALADA, ISODENSA Y DE MÁRGENES OSCURECIDOS, DE 8 MM DE DIÁMETRO MAYOR.
NO SE OBSERVAN CALCIFICACIONES SOSPECHOSAS.
IMÁGENES NODULARES CON CARACTERES GANGLIONARES EN AMBAS REGIONES PECTOAXILARES.
CONCLUSIÓN:
- IMAGEN NODULAR DE NATURALEZA A DETERMINAR EN MAMA DERECHA.
- BI-RADS 0 (Según la ACR). Requerirá de estudio complementario.
RECOMENDACIONES:
- SE SUGIERE ECOGRAFÍA MAMARIA PARA POSTERIOR RECATEGORIZACIÓN.